EDAD: 66 años
MOTIVO DEL ESTUDIO: Control
ANTECEDENTES FAMILIARES: No
TERAPIA HORMONAL: No
FUM: hace 17 años
MAMOGRAFÍA DIGITALIZADA BILATERAL CRÁNEO-CAUDAL Y MEDIO LATERAL OBLÍCUAS
No se observan alteraciones cutáneas ni del pezón.
Las mamas están compuestas por tejido adiposo casi en su totalidad (mamas tipo a).
No se observan calcificaciones sospechosas.
Se evidencian calcificaciones vasculares incipientes en ambas mamas.
Imágenes nodulares con caracteres ganglionares en ambas regiones pectoaxilares.
CONCLUSIÓN:
- Calcificaciones con caracteres benignos en ambas mamas.
- Bi-rads 2 (según la ACR).
RECOMENDACIONES:
- Se sugiere control mamográfico anual.